Edad: 48 años
Motivo del estudio: Cx axilar bilateral
Antecedentes familiares: No
Terapia hormonal: No
FUM: hace 7 años
Hijos: 3
MAMOGRAFÍA DIGITAL BILATERAL CRÁNEO-CAUDAL Y MEDIO LATERAL OBLÍCUAS
LAS MAMAS SE PRESENTAN HETEROGÉNEAMENTE DENSAS QUE PODRÍA OCULTAR ALGUNOS NÓDULOS PEQUEÑOS, OBSERVÁNDOSE MAYOR CONFLUENCIA ESTROMAL EN AMBOS CUADRANTES SUPEROEXTERNOS (MAMAS TIPO C).
NO SE OBSERVAN CALCIFICACIONES SOSPECHOSAS.
SE VISUALIZAN CALCIFICACIONES VASCULARES INCIPIENTES Y PUNTIFORMES AISLADAS EN AMBAS MAMAS.
IMÁGENES NODULARES CON CARACTERES GANGLIONARES EN AMBAS REGIONES PECTOAXILARES, LA DEL LADO DERECHO PARCIALMENTE VISUALIZADA.
CONCLUSIÓN:
- MAMAS CON ÁREAS DENSAS.
- CALCIFICACIONES CON CARACTERES BENIGNOS EN AMBAS MAMAS.
- BI-RADS 2 (Según la ACR).
RECOMENDACIONES:
- SE SUGIERE ECOGRAFÍA MAMARIA DEBIDO AL PATRÓN MAMOGRÁFICO.